Edad: 45 años
Motivo: Nódulos en ambas mamas
Antecedentes familiares: Tía(s)
Tratamiento hormonal: No
Última menstruación: este mes
Número de hijos: 1

MAMOGRAFÍA DIGITALIZADA BILATERAL CRÁNEO-CAUDAL Y MEDIO LATERAL OBLÍCUAS
No se observan alteraciones cutáneas ni del pezón.
Las mamas se presentan heterogéneamente densas que podría ocultar algunos nódulos pequeños (mamas tipo c).
En ambas mamas impresionan múltiples imágenes nodulares ovaladas, isodensas, algunas circunscritas y otras de márgenes oscurecidos, más numerosas y de mayor tamaño del lado izquierdo, que miden entre 5 y 20 mm de diámetro mayor, ya visualizadas en mamografía anterior.
No se observan calcificaciones sospechosas.
Se evidencian calcificaciones puntiformes aisladas en ambas mamas.
Imágenes nodulares con caracteres ganglionares en ambas regiones pectoaxilares.
CONCLUSIÓN:
- Mamas con áreas densas.
- Calcificaciones con caracteres benignos en ambas mamas.
- Imágenes nodulares en ambas mamas, las cuales, según ecografía mamaria previa, corresponderían a quistes simples. Bi-rads 2 (según la ACR).
RECOMENDACIONES:
- Se sugiere controles según criterio del médico tratante.